Edad: 54 años
Motivo del estudio: Control
Antecedentes familiares: Tía(s)
Tratamiento hormonal: No
Última menstruación: hace 1 año
Hijos: 3
MAMOGRAFÍA DIGITALIZADA BILATERAL CRÁNEO-CAUDAL Y MEDIO LATERAL OBLÍCUAS
No se observan alteraciones cutáneas ni del pezón.
Las mamas se presentan heterogéneamente densas que podría ocultar algunos nódulos pequeños (ACR tipo c).
No se visualizan calcificaciones sospechosas de malignidad.
Se evidencian calcificaciones puntiformes aisladas en ambas mamas.
Imágenes nodulares con caracteres ganglionares en ambas regiones pectoaxilares.
Sin cambios significativos con respecto a mamografías anteriores.
CONCLUSIÓN Y VALORACIÓN:
- Mamas con áreas densas.
- Calcificaciones con caracteres benignos en ambas mamas.
Ecografía mamaria previa informa pequeña formación quística en mama derecha.
- BI-RADS ® 2 (según la ACR).
RECOMENDACIONES:
- Se sugiere control anual.